Edad: 57 años
Motivo del estudio: Control
Historia familiar: No
Tratamiento hormonal: No
FUM: hace 6 años
Número de hijos: 3

MAMOGRAFÍA DIGITALIZADA BILATERAL CRÁNEO-CAUDAL Y MEDIO LATERAL OBLÍCUAS
No se observan alteraciones cutáneas ni del pezón.
Las mamas están compuestas por sectores dispersos de densidad fibroglandular (ACR tipo b).
Se evidencian calcificaciones vasculares y redondeadas aisladas en ambas mamas.
No se visualizan calcificaciones sospechosas de malignidad.
Imágenes nodulares con caracteres ganglionares, en ambas regiones pectoaxilares.
En ambas regiones pectoaxilares impresiona estroma mamario escaso, compatible con mama supernumeraria.
No se cuenta con mamografía previa para informe comparativo.
Ecografía mamaria con la que contamos informa mamas ecográficamente normales.
IMPRESIÓN DIAGNÓSTICA Y VALORACIÓN:
- Calcificaciones con caracteres benignos en ambas mamas.
- Imagen sugerente de mama axilar bilateral.
- BI-RADS ® 2 (según la ACR).
RECOMENDACIONES:
- Se sugiere control anual.